EDAD: 69 años
MOTIVO: Control
HISTORIA FAMILIAR: No
TERAPIA HORMONAL: No
FUM: hace 22 años
NÚMERO DE HIJOS: 1

MAMOGRAFÍA DIGITALIZADA BILATERAL CRÁNEO-CAUDAL Y MEDIO LATERAL OBLÍCUAS
No se observan alteraciones cutáneas ni del pezón.
Las mamas están compuestas por tejido adiposo casi en su totalidad (ACR tipo a).
En la incidencia MLO, región superior, plano posterior de la mama derecha, se visualiza una pequeña imagen nodular ovalada, isodensa, circunscripta, de 3 mm de diámetro mayor, con caracteres de ganglio linfático intramamario.
Se evidencian calcificaciones vasculares incipientes en ambas mamas.
No se observan calcificaciones sospechosas de malignidad.
Imágenes nodulares con caracteres ganglionares, en ambas regiones pectoaxilares.
No se cuenta con mamografía anterior para informe comparativo.
Ecografía mamaria previa informa mamas ecográficamente normales.
CONCLUSIÓN:
- Imagen nodular con carácter de GLI en mama derecha.
- Calcificaciones con caracteres benignos en ambas mamas.
- BI-RADS ® 2 (según la ACR).
RECOMENDACIONES:
- Se sugiere control mamográfico anual.